Edad: 44 años
Motivo del estudio: Primer control mamográfico
Antecedentes familiares: No
Terapia hormonal: ACO
FUM: el mes pasado
Número de hijos: 4

MAMOGRAFÍA DIGITALIZADA BILATERAL CRÁNEO-CAUDAL Y MEDIO LATERAL OBLÍCUAS
NO SE OBSERVAN ALTERACIONES CUTÁNEAS NI DEL PEZÓN.
LAS MAMAS ESTÁN COMPUESTAS POR SECTORES DISPERSOS DE DENSIDAD FIBROGLANDULAR (MAMAS TIPO B).
NO SE OBSERVAN CALCIFICACIONES SOSPECHOSAS.
IMÁGENES NODULARES CON CARACTERES GANGLIONARES EN AMBAS REGIONES PECTOAXILARES.
CONCLUSIÓN:
- MAMOGRAFÍA DENTRO DE LOS PARÁMETROS NORMALES PARA LA EDAD DE LA PACIENTE.
- BI-RADS 1 (Según la ACR).
RECOMENDACIONES:
- SE SUGIERE CONTROL MAMOGRÁFICO ANUAL.